Edad: 42 años
Motivo: Primer control mamográfico
Historia familiar: No
Tratamiento hormonal: No
FUM: este mes
Número de hijos: 2
MAMOGRAFÍA DIGITAL BILATERAL CRÁNEO-CAUDAL Y MEDIO LATERAL OBLÍCUAS
NO SE OBSERVAN ALTERACIONES CUTÁNEAS NI DEL MAMELÓN.
LAS MAMAS SON MUY DENSAS, LO QUE DISMINUYE LA SENSIBILIDAD MAMOGRÁFICA (MAMAS TIPO D).
NO SE OBSERVAN CALCIFICACIONES SOSPECHOSAS.
SE VISUALIZAN CALCIFICACIONES PUNTIFORMES AISLADAS EN AMBAS MAMAS.
IMÁGENES NODULARES CON CARACTERES GANGLIONARES, EN AMBAS REGIONES PECTOAXILARES.
CONCLUSIÓN:
- MAMAS DENSAS.
- CALCIFICACIONES CON CARACTERES BENIGNOS EN AMBAS MAMAS.
- BI-RADS 2 (Según la ACR).
RECOMENDACIONES:
- SE SUGIERE ECOGRAFÍA MAMARIA DEBIDO AL PATRÓN MAMOGRÁFICO Y CONTROLES SEGÚN CRITERIO DEL MÉDICO TRATANTE.